EDAD: 50 años
MOTIVO DEL ESTUDIO: Control
ANTECEDENTES FAMILIARES: No
TRATAMIENTO HORMONAL: T4
FUM: hace 8 años
NÚMERO DE HIJOS: 0

MAMOGRAFÍA DIGITALIZADA BILATERAL CRÁNEO-CAUDAL Y MEDIO LATERAL OBLÍCUAS
No se observan alteraciones cutáneas ni del pezón.
Las mamas están compuestas por sectores dispersos de densidad fibroglandular, observándose mayor confluencia estromal en ambas regiones retroareolares (ACR tipo b).
En la incidencia MLO, región superior, plano posterior de la mama izquierda, se visualiza una imagen nodular ovalada, isodensa, circunscrita, de 6 mm de diámetro mayor, con caracteres de ganglio linfático intramamario, ya delimitado en mamografía anterior.
Se evidencian calcificaciones puntiformes aisladas en ambas mamas.
No se visualizan calcificaciones sospechosas de malignidad.
Imágenes nodulares con caracteres ganglionares en ambas regiones pectoaxilares.
Última ecografía mamaria con la que contamos informa mamas ecográficamente normales.
CONCLUSIÓN Y VALORACIÓN:
- Imagen nodular con carácter de GLI en la mama izquierda.
- Calcificaciones con caracteres benignos en ambas mamas.
- BI-RADS ® 2 (según la ACR).
RECOMENDACIONES:
- Se sugiere control anual.